EDAD: 58 años
INDICACIÓN: Control
ANTECEDENTES FAMILIARES: Madre
TRATAMIENTO HORMONAL: No
ÚLTIMA MENSTRUACIÓN: hace 8 años
NÚMERO DE HIJOS: 2
MAMOGRAFÍA DIGITALIZADA BILATERAL CRÁNEO-CAUDAL Y MEDIO LATERAL OBLÍCUAS
No se observan alteraciones cutáneas ni del pezón.
Las mamas se presentan heterogéneamente densas que podría ocultar algunos nódulos pequeños (mamas tipo c).
No se observan calcificaciones sospechosas.
Se visualizan calcificaciones vasculares incipientes y puntiformes aisladas en ambas mamas.
Imágenes nodulares con caracteres ganglionares en ambas regiones pectoaxilares.
Ambas regiones pectoaxilares prominentes, a expensas de tejido adiposo.
Sin cambios significativos con respecto a mamografía anterior.
Ecografía mamaria previa informa mamas ecográficamente normales.
CONCLUSIÓN:
- Mamas con áreas densas.
- Calcificaciones con caracteres benignos en ambas mamas.
- Bi-rads 2 (según la ACR).
RECOMENDACIONES:
- Se sugiere control anual.